Edad: 65 años
Motivo: Control
Historia familiar: No
Terapia hormonal: No
Última menstruación: hace 20 años
Hijos: 2

MAMOGRAFÍA DIGITAL BILATERAL CRÁNEO-CAUDAL Y MEDIO LATERAL OBLÍCUAS
NO SE OBSERVAN ALTERACIONES CUTÁNEAS NI DEL MAMELÓN.
LAS MAMAS ESTÁN COMPUESTAS POR SECTORES DISPERSOS DE DENSIDAD FIBROGLANDULAR (TIPO B).
EN EL CSE, PLANO POSTERIOR DE AMBAS MAMAS, SE VISUALIZAN DOS IMÁGENES NODULARES OVALADAS, ISODENSAS, CIRCUNSCRIPTAS, LA DEL LADO DERECHO MIDE 4 MM Y LA DEL IZQUIERDO 6 MM DE DIÁMETRO MAYOR, CON CARACTERES DE GANGLIOS LINFÁTICOS INTRAMAMARIOS.
NO SE OBSERVAN CALCIFICACIONES SOSPECHOSAS.
SE EVIDENCIAN CALCIFICACIONES ANULARES Y PUNTIFORMES AISLADAS EN AMBAS MAMAS.
IMÁGENES NODULARES CON CARACTERES GAGNLIONARES EN AMBAS REGIONES PECTOAXILARES.
SIN CAMBIOS SIGNIFICATIVOS CON RESPECTO A MAMOGRAFÍAS ANTERIORES REALIZADAS EN EL 2018 Y 2021 EN ESTE MISMO SERVICIO.
CONCLUSIÓN:
- IMÁGENES NODULARES CON CARACTERES DE GLI EN AMBAS MAMAS.
- CALCIFICACIONES CON CARACTERES BENIGNOS EN AMBAS MAMAS.
- BI-RADS 2 (Según la ACR).
RECOMENDACIONES:
- SE SUGIERE CONTROL MAMOGRÁFICO ANUAL.